Edad: 34 años
Indicación: Primer control mamográfico pre colocación de implante
Antecedentes familiares: No
Terapia hormonal: No
Última menstruación: el mes pasado
Número de hijos: 0
MAMOGRAFÍA DIGITAL BILATERAL CRÁNEO-CAUDAL Y MEDIO LATERAL OBLÍCUAS
LAS MAMAS SE PRESENTAN HETEROGÉNEAMENTE DENSAS QUE PODRÍA OCULTAR ALGUNOS NÓDULOS PEQUEÑOS (MAMAS TIPO C).
NO SE OBSERVAN CALCIFICACIONES SOSPECHOSAS.
LAS REGIONES PECTOAXILARES ABARCADAS SE PRESENTAN LIBRES.
CONCLUSIÓN:
- MAMAS CON ÁREAS DENSAS.
- BI-RADS 1 (Según la ACR).
RECOMENDACIONES:
- SE SUGIERE CORRELACIÓN CON ECOGRAFÍA MAMARIA DEBIDO AL PATRÓN MAMOGRÁFICO.